Edad: 60 años
Motivo del estudio: Cirugía de mama izquierda por nódulos
Historia familiar: Madre
Terapia hormonal: No
Última menstruación: hace 24 años
Hijos: 4

MAMOGRAFÍA DIGITALIZADA BILATERAL CRÁNEO-CAUDAL Y MEDIO LATERAL OBLÍCUAS
Las mamas se presentan heterogéneamente densas que podría ocultar algunos nódulos pequeños (ACR tipo c).
En el CSE de la mama izquierda, impresiona ligera retracción cutánea con distorsión de la arquitectura parenquimatosa, a correlacionar con antecedente quirúrgico.
Se evidencian calcificaciones puntiformes aisladas en ambas mamas.
No se visualizan calcificaciones sospechosas de malignidad.
Imágenes nodulares con caracteres ganglionares en ambas regiones pectoaxilares.
Sin cambios significativos con respecto a mamografía anterior.
CONCLUSIÓN Y VALORACIÓN:
- Mamas con áreas densas.
- Área de distorsión parenquimatosa en mama izquierda, en probable relación a cambios posquirúrgicos.
- Calcificaciones con caracteres benignos en ambas mamas.
Última ecografía mamaria con la que contamos informa ectasia leve y pequeña zona irregular de cambios posquirúrgicos en mama izquierda.
- BI-RADS ® 2 (según la ACR).
RECOMENDACIONES:
- Se sugiere control anual.